EDAD: 64 años
INDICACIÓN: Control
HISTORIA FAMILIAR: No
TERAPIA HORMONAL: No
FUM: hace 14 años
HIJOS: 3
MAMOGRAFÍA DIGITALIZADA BILATERAL CRÁNEO-CAUDAL Y MEDIO LATERAL OBLÍCUAS
No se observan alteraciones cutáneas ni del pezón.
Las mamas están compuestas por sectores dispersos de densidad fibroglandular (ACR tipo b).
En la región retroareolar de la mama derecha, impresiona un área de asimetría focal, no descrita en mamografía anterior y la cual requerirá de evaluación complementaria.
No se visualizan calcificaciones sospechosas de malignidad.
Se evidencian calcificaciones vasculares incipientes y puntiformes aisladas en ambas mamas.
Imagen nodular visualizado parcialmente, con carácter ganglionar, en la región pectoaxilar derecha.
CONCLUSIÓN Y VALORACIÓN:
- Área de asimetría focal en mama derecha.
- Calcificaciones con caracteres benignos en ambas mamas.
- BI-RADS ® 0 (según la ACR).
RECOMENDACIONES:
- Se sugiere correlación con ecografía mamaria para posterior recategorización.